Edad: 52 años
Indicación: Control
Historia familiar: No
Terapia hormonal: No
Última menstruación: hace 4 años
Hijos: 6
MAMOGRAFÍA DIGITAL BILATERAL CRÁNEO-CAUDAL Y MEDIO LATERAL OBLÍCUAS
NO SE OBSERVAN ALTERACIONES CUTÁNEAS NI DEL MAMELÓN.
LAS MAMAS ESTÁN COMPUESTAS POR SECTORES DISPERSOS DE DENSIDAD FIBROGLANDULAR (TIPO B).
NO SE OBSERVAN CALCIFICACIONES SOSPECHOSAS.
SE VISUALIZAN CALCIFICACIONES VASCULARES EN AMBAS MAMAS.
IMÁGENES NODULARES CON CARACTERES GANGLIONARES EN AMBAS REGIONES PECTOAXILARES.
SIN CAMBIOS SIGNIFICATIVOS CON RESPECTO A MAMOGRAFÍAS ANTERIORES REALIZADAS EN EL 2018 Y 2019 EN ESTE MISMO SERVICIO.
CONCLUSIÓN:
- CALCIFICACIONES CON CARACTERES BENIGNOS EN AMBAS MAMAS.
- BI-RADS 2 (Según la ACR).
RECOMENDACIONES:
- SE SUGIERE CONTROL MAMOGRÁFICO MANUAL.